Edad: 45 años
Motivo del estudio: Control
Antecedentes familiares: No
Terapia hormonal: No
FUM: este mes
Hijos: 2
MAMOGRAFÍA DIGITALIZADA BILATERAL CRÁNEO-CAUDAL Y MEDIO LATERAL OBLÍCUAS
NO SE OBSERVAN ALTERACIONES CUTÁNEAS NI DEL MAMELÓN.
LAS MAMAS SON MUY DENSAS, LO QUE DISMINUYE LA SENSIBILIDAD MAMOGRÁFICA (MAMAS TIPO D).
NO SE OBSERVAN CALCIFICACIONES SOSPECHOSAS.
SE VISUALIZAN CALCIFICACIONES PUNTIFORMES AISLADAS EN AMBAS MAMAS.
IMÁGENES NODULARES CON CARACTERES GANGLIONARES, EN AMBAS REGIONES PECTOAXILARES.
SIN CAMBIOS SIGNIFICATIVOS CON RESPECTO A MAMOGRAFÍA ANTERIOR DEL 25-10-19.
CONCLUSIÓN:
- MAMAS DENSAS.
- CALCIFICACIONES CON CARACTERES BENIGNOS EN AMBAS MAMAS.
- BI-RADS 2 (Según la ACR).
RECOMENDACIONES:
- SE SUGIERE CORRELACIÓN CON ECOGRAFÍA MAMARIA DEBIDO AL PATRÓN MAMOGRÁFICO.